Edad: 56 años
Motivo del estudio: Control
Antecedentes familiares: No
Tratamiento hormonal: No
Última menstruación: hace 12 años
Número de hijos: 1
MAMOGRAFÍA DIGITAL BILATERAL CRÁNEO-CAUDAL Y MEDIO LATERAL OBLÍCUAS
NO SE OBSERVAN ALTERACIONES CUTÁNEAS NI DEL MAMELÓN.
LAS MAMAS ESTÁN COMPUESTAS POR SECTORES DISPERSOS DE DENSIDAD FIBROGLANDULAR (MAMAS TIPO B).
EN LA MAMA DERECHA, SE VISUALIZAN DOS IMÁGENES NODULARES OVALADAS, ISODENSAS, CIRCUNSCRITAS, UNA EN LA REGIÓN RETROAREOLAR, DE 4 MM Y LA OTRA EN EL PLANO MEDIO, DE 6 MM DE DIÁMETRO MAYOR, CON CARACTERES DE GANGLIOS LINFÁTICOS INTRAMAMARIOS.
NO SE OBSERVAN CALCIFICACIONES SOSPECHOSAS.
SE EVIDENCIAN CALCIFICACIONES VASCULARES INCIPIENTES Y PUNTIFORMES AISLADAS EN AMBAS MAMAS Y UNA REDONDEADA EN LA MAMA DERECHA.
IMAGEN NODULAR CON CARÁCTER GANGLIONAR, EN LA REGIÓN PECTOAXILAR DERECHA.
SIN CAMBIOS SIGNIFICATIVOS CON RESPECTO A MAMOGRAFÍA ANTERIOR REALIZADA EN FECHA 09-02-21 EN ESTE MISMO SERVICIO.
CONCLUSIÓN:
- IMÁGENES NODULARES CON CARACTERES DE GLI EN LA MAMA DERECHA.
- CALCIFICACIONES CON CARACTERES BENIGNOS EN AMBAS MAMAS.
- BI-RADS 2 (Según la ACR).
RECOMENDACIONES:
- SE SUGIERE CONTROL MAMOGRÁFICO ANUAL.